Edad: 64 años
Motivo del estudio: Control
Historia familiar: No
Tratamiento hormonal: No
Última menstruación: hace 14 años
Hijos: 3

MAMOGRAFÍA DIGITALIZADA BILATERAL CRÁNEO-CAUDAL Y MEDIO LATERAL OBLÍCUAS
No se observan alteraciones cutáneas ni del pezón.
Las mamas están compuestas por tejido adiposo casi en su totalidad (ACR tipo a).
En el CSI, plano medio de la mama derecha, se visualiza una imagen nodular ovalada, isodensa y de márgenes oscurecidos, de 9 mm de diámetro mayor, ya delimitada en mamografía anterior.
No se visualizan calcificaciones sospechosas de malignidad.
Se evidencian calcificaciones redondeadas aisladas en ambas mamas.
Imágenes nodulares con caracteres ganglionares en ambas regiones pectoaxilares, el del lado izquierdo parcialmente visualizado.
CONCLUSIÓN Y VALORACIÓN:
- Imagen nodular de naturaleza a determinar en la mama derecha.
- Calcificaciones con caracteres benignos en ambas mamas.
- BI-RADS ® 0 (según la ACR).
RECOMENDACIONES:
- Se sugiere ecografía mamaria para posterior recategorización.